Edad: 56 años
Motivo: Control
Historia familiar: No
Tratamiento hormonal: No
Última menstruación: hace 8 años
Hijos: 2
MAMOGRAFÍA DIGITALIZADA BILATERAL CRÁNEO-CAUDAL Y MEDIO LATERAL OBLÍCUAS
No se observan alteraciones cutáneas ni del pezón.
Las mamas se presentan heterogéneamente densas y con patrón micronodular (ACR tipo c).
Se evidencian calcificaciones anulares y puntiformes difusas en ambas mamas.
No se visualizan calcificaciones sospechosas de malignidad.
Imágenes nodulares con caracteres ganglionares en ambas regiones pectoaxilares.
Sin cambios significativos con respecto a mamografía anterior.
CONCLUSIÓN Y VALORACIÓN:
- Mamas con áreas densas y patrón micronodular.
- Calcificaciones con caracteres benignos en ambas mamas.
- Calcificaciones con caracteres benignos en ambas mamas.
- BI-RADS ® 2 (según la ACR).
RECOMENDACIONES:
- Se sugiere correlación con ecografía mamaria debido al patrón mamográfico.